Edad: 62 años
Motivo del estudio: Cancer de mama derecha, control posquimioterapia
Antecedentes familiares: No
Terapia hormonal: No
FUM: hace 13 años
Número de hijos: 4
MAMOGRAFÍA DIGITALIZADA BILATERAL CRÁNEO-CAUDAL Y MEDIO LATERAL OBLÍCUAS
Las mamas están compuestas por tejido adiposo casi en su totalidad (ACR tipo a).
En el CSE, plano posterior de la mama izquierda, llama la atención una pequeña imagen nodular irregular, isodensa y de margen espiculado, de 5 mm de diámetro, ya descrita en mamografía anterior y la cual impresiona disminuida de tamaño (10 mm).
No se observan calcificaciones sospechosas de malignidad.
Imágenes nodulares con caracteres ganglionares, en ambas regiones pectoaxilares.
En la región pectoaxilar izquierda impresiona estroma mamario escaso, sugerente de mama axilar.
En estudio actual no logramos delimitar imagen nodular irregular y con espiculaciones en mama derecha, visualizada en mamografía anterior.
Última ecografía mamaria con la que contamos informa dilatación ductal derecha y quiste simple izquierdo, no delimitando imágenes sospechosas descritas en ecografía anterior.
IMPRESIÓN DIAGNÓSTICA Y VALORACIÓN:
- Imagen nodular sospechosa en mama izquierda.
- BI-RADS ® 6 (según la ACR).
Paciente conocida portadora de Ca de mama derecha (según orden de la paciente, no contamos con resultado de biopsia), en control pos tratamiento con quimioterapia neoadyuvante.